Edad: 53 años
Motivo: Cancer de tiroides
Antecedentes familiares: No
Tratamiento hormonal: No
Última menstruación: hace 10 años
Hijos: 1
MAMOGRAFÍA DIGITALIZADA BILATERAL CRÁNEO-CAUDAL Y MEDIO LATERAL OBLÍCUAS
No se observan alteraciones cutáneas ni del pezón.
Las mamas están compuestas por sectores dispersos de densidad fibroglandular (ACR tipo b).
En ambas mamas se visualizan dos imágenes nodulares ovaladas, isodensas, circunscritas, una en la incidencia MLO, región superior, plano posterior de la mama derecha, de 6 mm de diámetro, con calcificaciones groseras asociadas, y la otra, en el CII, plano medio de la mama izquierda, y mide 7 mm de diámetro mayor, ya delimitadas en mamografía anterior y sin cambios significativos.
Se evidencian calcificaciones vasculares incipientes en ambas mamas.
No se observan calcificaciones sospechosas de malignidad.
Imágenes nodulares con caracteres ganglionares en ambas regiones pectoaxilares.
CONCLUSIÓN Y VALORACIÓN:
- Imágenes nodulares en ambas mamas, las cuales, según última ecografía mamaria con la que contamos, corresponderían a nódulos sólidos sugerentes de fibroadenomas.
- Calcificaciones con caracteres benignos en ambas mamas.
- En confrontación mamográfica y ecográfica, corresponde a BI-RADS ® 2 (según la ACR).
RECOMENDACIONES:
- Se sugiere control anual.